Edad: 53 años
Motivo: Control
Historia familiar: No
Terapia hormonal: No
Última menstruación: hace 6 años
Hijos: 2

MAMOGRAFÍA DIGITALIZADA BILATERAL CRÁNEO-CAUDAL Y MEDIO LATERAL OBLÍCUAS
No se observan alteraciones cutáneas ni del pezón.
Las mamas están compuestas por sectores dispersos de densidad fibroglandular (ACR tipo b).
Se evidencian calcificaciones redondeadas aisladas en ambas mamas.
No se visualizan calcificaciones sospechosas de malignidad.
Imágenes nodulares con caracteres ganglionares, en ambas regiones pectoaxilares.
No se cuenta con mamografía previa para informe comparativo.
IMPRESIÓN DIAGNÓSTICA Y VALORACIÓN:
- Calcificaciones con caracteres benignos en ambas mamas.
Última ecografía mamaria con la que contamos informa pequeña formación quística en mama derecha.
- BI-RADS ® 2 (según la ACR).
RECOMENDACIONES:
- Se sugiere correlación con ecografía mamaria actualizada y control mamográfico anual.